Edad: 68 años
Motivo del estudio: Cirugía de mama derecha por nódulo
Historia familiar: Prima(s)
Terapia hormonal: No
Última menstruación: hace 17 años
Hijos: 6

MAMOGRAFÍA DIGITALIZADA BILATERAL CRÁNEO-CAUDAL Y MEDIO LATERAL OBLÍCUAS
Las mamas están compuestas por tejido adiposo casi en su totalidad (ACR tipo a).
En la región periareolar y cuadrante superior de la mama derecha, se visualiza retracción y engrosamiento cutáneo, con ligera distorsión de la arquitectura parenquimatosa a ese nivel, a correlacionar con antecedente quirúrgico.
No se observan calcificaciones sospechosas.
Se evidencian calcificaciones vasculares incipientes y puntiformes aisladas en ambas mamas.
Imágenes nodulares con caracteres ganglionares, en ambas regiones pectoaxilares.
Sin cambios significativos con respecto a mamografía anterior.
CONCLUSIÓN:
- Área de distorsión parenquimatosa en mama derecha, en probable relación a cambios posquirúrgicos.
- Calcificaciones con caracteres benignos en ambas mamas.
- BI-RADS ® 2 (según la ACR).
RECOMENDACIONES:
- Se sugiere control anual.